EDAD: 61 años
MOTIVO DEL ESTUDIO: Control
HISTORIA FAMILIAR: No
TERAPIA HORMONAL: No
FUM: hace 13 años
NÚMERO DE HIJOS: 3

MAMOGRAFÍA DIGITAL BILATERAL CRÁNEO-CAUDAL Y MEDIO LATERAL OBLÍCUAS
NO SE OBSERVAN ALTERACIONES CUTÁNEAS NI DEL MAMELÓN.
LAS MAMAS ESTÁN COMPUESTAS POR SECTORES DISPERSOS DE DENSIDAD FIBROGLANDULAR (TIPO B).
EN LA INCIDENCIA CC. REGIÓN EXTERNA, PLANO MEDIO DE LA MAMA IZQUIERDA, SE VISUALIZA UNA PEQUEÑA IMAGEN NODULAR REDONDEADA, ISODENSA, CIRCUSNCRITA, DE 3 MM DE DIÁMETRO, CON CARACTERES DE GANGLIO LINFÁTICO INTRAMAMARIO.
NO SE OBSERVAN CALCIFICACIONES SOSPECHOSAS.
SE EVIDENCIAN CALCIFCACIONES PUNTIFORMES AISLADAS EN AMBAS MAMAS.
EN AMBAS REGIONES PECTOAXILAR IMPRESIONA ESTROMA MAMARIO ESCASO, COMPATIBLE CON MAMA ECTÓPICA.
IMÁGENES NODULARES CON CARACTERES GANGLIONARES EN AMBAS REGIONES PECTOAXILARES.
CONCLUSIÓN:
- IMAGEN NODULAR CON CARÁCTER DE GLI EN MAMA IZQUIERDA.
- CALCIFICACIONES CON CARACTERES BENIGNOS EN AMBAS MAMAS.
- IMAGEN SUGERENTE DE MAMA AXILAR BILATERAL.
- BI-RADS 2 (Según la ACR).
RECOMENDACIONES:
- SE SUGIERE CORRELACIÓN CON ECOGRAFÍA MAMARIA Y CONTROL ANUAL.